Edad: 58 años
Motivo del estudio: Control
Antecedentes familiares: No
Tratamiento hormonal: No
FUM: hace 10 años
Número de hijos: 5
MAMOGRAFÍA DIGITAL BILATERAL CRÁNEO-CAUDAL Y MEDIO LATERAL OBLÍCUAS
No se observan alteraciones cutáneas ni del pezón.
Las mamas se presentan heterogéneamente densas que podrían ocultar algunos nódulos pequeños (ACR tipo c).
No se visualizan calcificaciones sospechosas de malignidad.
Se evidencian calcificaciones vasculares incipientes en la mama izquierda y una calcificación redondeada aislada en la mama derecha.
Imágenes nodulares con caracteres ganglionares en ambas regiones pectoaxilares.
No se cuenta con estudios previos para informe comparativo.
IMPRESIÓN DIAGNÓSTICA Y VALORACIÓN:
- Mamas con áreas densas.
- Calcificaciones con caracteres benignos en ambas mamas.
- BI-RADS ® 2 (según la ACR).
RECOMENDACIONES:
- Se sugiere correlación con ecografía mamaria debido al patrón mamográfico.